Edad: 61 años
Motivo del estudio: Control
Historia familiar: No
Tratamiento hormonal: No
FUM: hace 15 años
MAMOGRAFÍA DIGITALIZADA BILATERAL CRÁNEO-CAUDAL Y MEDIO LATERAL OBLÍCUAS
No se observan alteraciones cutáneas ni del pezón.
Las mamas están compuestas por sectores dispersos de densidad fibroglandular (ACR tipo b).
Se evidencian calcificaciones vasculares incipientes en ambas mamas y calcificaciones anulares aisladas en la mama derecha.
No se visualizan calcificaciones sospechosas de malignidad.
Imágenes nodulares con caracteres ganglionares, en ambas regiones pectoaxilares.
En ambas regiones pectoaxilares impresiona estroma mamario escaso, compatible con mama supernumeraria.
No se cuenta con estudios previos para informe comparativo.
IMPRESIÓN DIAGNÓSTICA Y VALORACIÓN:
- Calcificaciones con caracteres benignos en ambas mamas.
- Imagen sugerente de mama axilar bilateral.
- BI-RADS ® 2 (según la ACR).
RECOMENDACIONES:
- Se sugiere control mamográfico anual.